Edad: 46 años
Motivo: Nódulos en ambas mamas - Control
Historia familiar: No
Terapia hormonal: No
FUM: el mes pasado
Número de hijos: 3

MAMOGRAFÍA DIGITAL BILATERAL CRÁNEO-CAUDAL Y MEDIO LATERAL OBLÍCUAS
NO SE OBSERVAN ALTERACIONES CUTÁNEAS NI DEL MAMELÓN.
LAS MAMAS SE PRESENTAN HETEROGÉNEAMENTE DENSAS QUE PODRÍA OCULTAR ALGUNOS NÓDULOS PEQUEÑOS (MAMAS TIPO C).
EN AMBAS MAMAS SE VISUALIZAN VARIAS IMÁGENES NODULARES OVALADAS, ISODENSAS, LA MAYORÍA DE ELLAS DE MÁRGENES OSCURECIDOS, LA DE MEJOR DELIMITACIÓN Y MAYOR TAMAÑO SE UBICA EN EL CII, PLANO MEDIO-POSTERIOR DE LA MAMA IZQUIERDA, Y MIDE 35 MM DE DIÁMETRO MAYOR.
NO SE OBSERVAN CALCIFICACIONES SOSPECHOSAS.
IMÁGENES NODULARES CON CARACTERES GANGLIONARES EN AMBAS REGIONES PECTOAXILARES.
CONCLUSIÓN:
- MAMAS CON ÁREAS DENSAS.
- IMÁGENES NODULARES EN AMBAS MAMAS, LAS CUALES SEGÚN ECOGRAFÍA MAMARIA REALIZADA EN FECHA17-02-21 CORRESPONDERÍAN A QUISTES SIMPLES. BI-RADS 2 (Según la ACR).
RECOMENDACIONES:
- SE SUGIERE CORRELACIÓN CON ECOGRAFÍA MAMARIA ACTUALIZADA Y CONTROLES SEGÚN CRITERIO DEL MÉDICO TRATANTE.